Edad: 57 años
Motivo: Control
Historia familiar: No
Terapia hormonal: No
FUM: hace 2 años

MAMOGRAFÍA DIGITALIZADA BILATERAL CRÁNEO-CAUDAL Y MEDIO LATERAL OBLÍCUAS
No se observan alteraciones cutáneas ni del pezón.
Las mamas se presentan heterogéneamente densas que podría ocultar algunos nódulos pequeños (ACR tipo c).
En ambas mamas impresionan algunas áreas de asimetrías, de aspecto nodular, las cuales requerirán de evaluación complementaria.
No se visualizan calcificaciones sospechosas de malignidad.
Imágenes nodulares visualizados parcialmente, con caracteres ganglionares, en ambas regiones pectoaxilares.
No se cuenta con estudios previos para informe comparativo.
IMPRESIÓN DIAGNOSTICA Y VALORACIÓN:
- Mamas con áreas densas.
- Asimetrías nodulares bilaterales.
- BI-RADS ® 0 (según la ACR).
RECOMENDACIONES:
- Se sugiere correlación con ecografía mamaria para posterior recategorización.